Edad: 59 años
Indicación: Cirugía de mama izquierda por nódulo
Antecedentes familiares: No
Terapia hormonal: No
Última menstruación: hace 10 años
Hijos: 2

MAMOGRAFÍA DIGITAL BILATERAL CRÁNEO-CAUDAL Y MEDIO LATERAL OBLÍCUAS
Las mamas están compuestas por sectores dispersos de densidad fibroglandular (ACR tipo b).
En la región periareolar de la mama izquierda se visualiza retracción cutánea, con ligera distorsión de la arquitectura parenquimatosa retroareolar, a correlacionar con antecedente quirúrgico de la paciente.
En el CII, plano posterior de la mama izquierda, se observa una pequeña opacidad nodular, la cual, según la ectoscopía, correspondería a nevus cutáneo.
Se evidencian calcificaciones vasculares incipientes y anulares aisladas en ambas mamas.
No se observan calcificaciones sospechosas de malignidad.
Imágenes nodulares con caracteres ganglionares, en ambas regiones pectoaxilares.
Sin cambios significativos con respecto a mamografía anterior.
Ecografía mamaria con la que contamos informa mamas ecográficamente normales.
IMPRESIÓN DIAGNÓSTICA Y VALORACIÓN:
- Área de distorsión parenquimatosa en mama izquierda, en probable relación a cambios posquirúrgicos.
- Calcificaciones con caracteres benignos en ambas mamas.
- BI-RADS ® 2 (según la ACR).
RECOMENDACIONES:
- Se sugiere control anual.